EDAD: 42 años
MOTIVO DEL ESTUDIO: Primer control mamográfico
HISTORIA FAMILIAR: No
TRATAMIENTO HORMONAL: No
ÚLTIMA MENSTRUACIÓN: En Diciembre de 2020
HIJOS: 3
MAMOGRAFÍA DIGITAL BILATERAL CRÁNEO-CAUDAL Y MEDIO LATERAL OBLÍCUAS
NO SE OBSERVAN ALTERACIONES CUTÁNEAS NI DEL MAMELÓN.
LAS MAMAS SE PRESENTAN HETEROGÉNEAMENTE DENSAS Y CON PATRÓN MICRONODULAR (MAMAS TIPO C).
NO SE OBSERVAN CALCIFICACIONES SOSPECHOSAS.
SE VISUALIZAN CALCIFICACIONES VASCULARES INCIPIENTES Y PUNTIFORMES AISLADAS EN AMBAS MAMAS.
IMÁGENES NODULARES CON CARACTERES GANGLIONARES EN LA REGIÓN PECTOAXILAR DERECHA.
ECOGRAFÍA MAMARIA REALIZADA EN FECHA 21-09-20 INFORMA ESTUDIO DENTRO DE LOS PARÁMETROS NORMALES.
CONCLUSIÓN:
- MAMAS CON ÁREAS DENSAS Y PATRÓN MICRONODULAR.
- CALCIFICACIONES CON CARACTERES BENIGNOS EN AMBAS MAMAS.
- BI-RADS 2 (Según la ACR).
RECOMENDACIONES:
- SE SUGIERE CONTROLES SEGÚN CRITERIO DEL MÉDICO TRATANTE.